Edad: 54 años
Motivo del estudio: Nódulo palpable en región pectoaxilar derecha
Antecedentes familiares: Tía(s)
Tratamiento hormonal: No
Última menstruación: hace 3 años
Hijos: 2
MAMOGRAFÍA DIGITALIZADA BILATERAL CRÁNEO-CAUDAL Y MEDIO LATERAL OBLÍCUAS
No se observan alteraciones cutáneas ni del pezón.
Las mamas están compuestas por sectores dispersos de densidad fibroglandular (ACR tipo b).
Se evidencian calcificaciones puntiformes aisladas en ambas mamas.
No se visualizan calcificaciones sospechosas de malignidad.
Las regiones pectoaxilares abarcadas se presentan libres.
No se cuenta con estudios previos para informe comparativo.
CONCLUSIÓN Y VALORACIÓN:
- Calcificaciones con caracteres benignos en ambas mamas.
- BI-RADS ® 2 (según la ACR).
RECOMENDACIONES:
- Se sugiere correlación con ecografía mamaria y axilar debido al antecedente de la paciente y control mamográfico anual.